EDAD: 58 años
INDICACIÓN: Control
ANTECEDENTES FAMILIARES: Hermana(s)
TERAPIA HORMONAL: No
FUM: hace 12 años
NÚMERO DE HIJOS: 3

MAMOGRAFÍA DIGITALIZADA BILATERAL CRÁNEO-CAUDAL Y MEDIO LATERAL OBLÍCUAS
No se observan alteraciones cutáneas ni del pezón.
Las mamas están compuestas por sectores dispersos de densidad fibroglandular (tipo b).
En el CSE, plano posterior de ambas mamas, se visualizan dos imágenes nodulares ovaladas, isodensas, circunscritas, la del lado derecho mide 4 mm y la del izquierdo 6 mm de diámetro mayor, con caracteres de ganglios linfáticos intramamarios.
No se observan calcificaciones sospechosas.
Se evidencian calcificaciones vasculares incipientes y puntiformes aisladas en ambas mamas.
Imágenes nodulares con caracteres ganglionares en ambas regiones pectoaxilares.
Sin cambios significativos con respecto a mamografías anteriores.
CONCLUSIÓN:
- Imágenes nodulares con caracteres de GLI en ambas mamas.
- Calcificaciones con caracteres benignos en ambas mamas.
- Bi-rads 2 (según la ACR).
RECOMENDACIONES:
- Se sugiere control mamográfico anual.